Edad: 57 años
Indicación: Control
Antecedentes familiares: No
Terapia hormonal: No
Última menstruación: hace 32 años
Hijos: 2
MAMOGRAFÍA DIGITALIZADA BILATERAL CRÁNEO-CAUDAL Y MEDIO LATERAL OBLÍCUAS
No se observan alteraciones cutáneas ni del pezón.
Las mamas están compuestas por tejido adiposo casi en su totalidad (ACR tipo a).
Se evidencian calcificaciones vasculares incipientes en ambas mamas.
No se visualizan calcificaciones sospechosas de malignidad.
Imágenes nodulares con caracteres ganglionares, en ambas regiones pectoaxilares.
No se cuenta con estudios previos para informe comparativo.
IMPRESIÓN DIAGNÓSTICA Y VALORACIÓN:
- Calcificaciones con caracteres benignos en ambas mamas.
- BI-RADS ® 2 (según la ACR).
RECOMENDACIONES:
- Se sugiere control mamográfico anual.